EDAD: 53 años
MOTIVO DEL ESTUDIO: Control
HISTORIA FAMILIAR: Tía(s)
TERAPIA HORMONAL: T4
ÚLTIMA MENSTRUACIÓN: hace 10 años
HIJOS: 2
MAMOGRAFÍA DIGITAL BILATERAL CRÁNEO-CAUDAL Y MEDIO LATERAL OBLÍCUAS
NO SE OBSERVAN ALTERACIONES CUTÁNEAS NI DEL MAMELÓN.
LAS MAMAS ESTÁN COMPUESTAS POR SECTORES DISPERSOS DE DENSIDAD FIBROGLANDULAR (MAMAS TIPO B).
EN AMBAS MAMAS IMPRESIONA PEQUEÑAS OPACIDADES NODULARES, AL MENOS DOS DEL LADO DERECHO Y UNO DEL LADO IZQUIERDO, OVALADAS, ISODENSAS Y DE MÁRGENES OSCURECIDOS, QUE MIDEN ENTRE 3 Y 4 MM DE DIÁMETRO MAYOR.
NO SE OBSERVAN CALCIFICACIONES SOSPECHOSAS.
SE EVIDENCIAN CALCIFICACIONES PUNTIFORMES AISLADAS EN AMBAS MAMAS.
IMÁGENES NODULARES CON CARACTERES GANGLIONARES EN AMBAS REGIONES PECTOAXILARES, LA DEL LADO IZQUIERDO VISUALIZADO PARCIALMENTE.
CONCLUSIÓN:
- OPACIDADES NODULARES DE NATURALEZA A DETERMINAR EN AMBAS MAMAS.
- CALCIFICACIONES CON CARACTERES BENIGNOS EN AMBAS MAMAS.
- BI-RADS 0 (Según la ACR). Requerirá de estudio complementario.
RECOMENDACIONES:
- SE SUGIERE ECOGRAFÍA MAMARIA PARA POSTERIOR RECATEGORIZACIÓN.